Edad: 59 años
Motivo: Control
Historia familiar: Prima(s)
Tratamiento hormonal: No
Última menstruación: hace 9 años
Hijos: 1

MAMOGRAFÍA DIGITAL BILATERAL CRÁNEO-CAUDAL Y MEDIO LATERAL OBLÍCUAS
NO SE OBSERVAN ALTERACIONES CUTÁNEAS NI DEL MAMELÓN.
LAS MAMAS ESTÁN COMPUESTAS POR SECTORES DISPERSOS DE DENSIDAD FIBROGLANDULAR, OBSERVÁNDOSE MAYOR CONFLUENCIA ESTROMAL EN AMBAS REGIONES RETROAREOLARES (MAMAS TIPO B).
NO SE OBSERVAN CALCIFICACIONES SOSPECHOSAS.
SE VISUALIZAN CALCIFICACIONES VASCULARES INCIPIENTES Y PUNTIFORMES AISLADAS EN AMBAS MAMAS, Y LINEALES GRUESAS Y ANULARES EN LA MAMA DERECHA.
LAS REGIONES PECTOAXILARES ABARCADAS SE PRESENTAN LIBRES.
EN ESTUDIO ACTUAL IMPRESIONA UNA LIGERA DISMINUCIÓN DE LA DENSIDAD MAMARIA, EN COMPARACIÓN CON MAMOGRAFÍAS ANTERIORES REALIZADAS EN EL 2017, 2018, 2019 Y 2020 EN ESTE MISMO SERVICIO.
CONCLUSIÓN:
- CALCIFICACIONES CON CARACTERES BENIGNOS EN AMBAS MAMAS.
- BI-RADS 2 (Según la ACR).
RECOMENDACIONES:
- SUGERIMOS CORRELACIÓN CON ECOGRAFÍA MAMARIA Y CONTROL MAMOGRÁFICO ANUAL.